EDAD: 40 años
INDICACIÓN: Cirugía de mama izquierda hace 6 meses
HISTORIA FAMILIAR: No
TRATAMIENTO HORMONAL: No
FUM: hace 3 meses
HIJOS: 1
MAMOGRAFÍA DIGITALIZADA BILATERAL CRÁNEO-CAUDAL Y MEDIO LATERAL OBLÍCUAS
LAS MAMAS SE PRESENTAN HETEROGÉNEAMENTE DENSAS QUE PODRÍA OCULTAR ALGUNOS NÓDULOS PEQUEÑOS (MAMAS TIPO C).
NO SE OBSERVAN CALCIFICACIONES SOSPECHOSAS.
SE VISUALIZAN CALCIFICACIONES PUNTIFORMES AISLADAS EN AMBAS MAMAS.
IMAGEN NODULAR CON CARÁCTER GANGLIONAR, EN LA REGIÓN PECTOAXILAR IZQUIERDA.
OBS: PACIENTE CON ANTECEDENTE DE NODULECTOMÍA IZQUIERDA (TUMOR PHYLODES SEGÚN ANATOMÍA PATOLÓGICA DE FECHA 29-03-22).
CONCLUSIÓN:
- BI-RADS 2 (Según la ACR).
RECOMENDACIONES:
- SE SUGIERE CORRELACIÓN CON ECOGRAFÍA MAMARIA Y CONTROL MAMOGRÁFICO ANUAL.